EDAD: 55 años
MOTIVO DEL ESTUDIO: Control
ANTECEDENTES FAMILIARES: No
TRATAMIENTO HORMONAL: No
FUM: hace 8 años
HIJOS: 2

MAMOGRAFÍA DIGITALIZADA BILATERAL CRÁNEO-CAUDAL Y MEDIO LATERAL OBLÍCUAS
No se observan alteraciones cutáneas ni del pezón.
Las mamas están compuestas por sectores dispersos de densidad fibroglandular (ACR tipo b).
Se evidencian calcificaciones vasculares incipientes y puntiformes aisladas en ambas mamas y una calcificación anular en la mama derecha.
No se visualizan calcificaciones sospechosas de malignidad.
Imágenes nodulares con caracteres ganglionares, en ambas regiones pectoaxilares.
Sin cambios significativos con respecto a mamografía anterior.
IMPRESIÓN DIAGNÓSTICA Y VALORACIÓN:
- Calcificaciones con caracteres benignos en ambas mamas.
- BI-RADS ® 2 (según la ACR).
RECOMENDACIONES:
- Se sugiere control anual.